Edad: 42 años
Indicación: Primer control mamográfico
Antecedentes familiares: No
Tratamiento hormonal: No
FUM: este mes
Número de hijos: 2
MAMOGRAFÍA DIGITAL BILATERAL CRÁNEO-CAUDAL Y MEDIO LATERAL OBLÍCUAS
NO SE OBSERVAN ALTERACIONES CUTÁNEAS NI DEL MAMELÓN.
LAS MAMAS SON MUY DENSAS, LO QUE DISMINUYE LA SENSIBILIDAD MAMOGRÁFICA (TIPO D).
EN AMBAS MAMAS IMPRESIONAN ALGUNAS IMÁGENES NODULARES OVALADAS, ISODENSAS Y DE MÁRGENES OSCURECIDOS, QUE MIDEN ENTRE 4 Y 8 MM DE DIÁMETRO MAYOR.
EN LA INCIDENCIA MLO, REGIÓN SUPERIOR, PLANO ANTERIOR DE LA MAMA DERECHA, SE VISUALIZA UN ÁREA DE ASIMETRÍA, DE ASPECTO NODULAR, DE 15 MM DE DIÁMETRO, LA CUAL REQUERIRÁ DE EVALUACIÓN COMPLEMENTARIA.
SE OBSERVAN CALCIFICACIONES PUNTIFORMES AISLADAS EN AMBAS MAMAS.
IMÁGENES NODULARES CON CARACTERES GANGLIONARES EN AMBAS REGIONES PECTOAXILARES.
CONCLUSIÓN:
- MAMAS DENSAS.
- IMÁGENES NODULARES DE NATURALEZA A DETERMINAR EN AMBAS MAMAS.
- ÁREA DE ASIMETRÍA DE ASPECTO NODULAR EN MAMA DERECHA.
- CALCIFICACIONES EN AMBAS MAMAS.
- BI-RADS 0 (Según la ACR). Requerirá de estudio complementario.
RECOMENDACIONES:
- SE SUGIERE ECOGRAFÍA MAMARIA PARA POSTERIOR RECATEGORIZACIÓN.